EDAD: 44 años
INDICACIÓN: Tx en mama izquierda - Control
ANTECEDENTES FAMILIARES: No
TRATAMIENTO HORMONAL: No
ÚLTIMA MENSTRUACIÓN: el mes pasado
NÚMERO DE HIJOS: 2

MAMOGRAFÍA DIGITAL BILATERAL CRÁNEO-CAUDAL Y MEDIO LATERAL OBLÍCUAS
LAS MAMAS ESTÁN COMPUESTAS POR TEJIDO ADIPOSO CASI EN SU TOTALIDAD, OBSERVÁNDOSE RESTOS DE TEJIDO GLANDULAR EN AMBAS REGIONES RETROAREOLARES, MÁS ACENTUADO DEL LADO IZQUIERDO (MAMAS TIPO A).
EN LA UNIÓN DE CUADRANTES INTERNOS, PLANO ANTERIOR Y MEDIO DE LA MAMA IZQUIERDA, EL ESTROMA MAMARIO SE VUELVE DE TIPO RETICULAR, EN PROBABLE RELACIÓN A EDEMA, A CORRELACIONAR CON ANTECEDENTE DE LA PACIENTE.
NO SE OBSERVAN CALCIFICACIONES SOSPECHOSAS.
IMÁGENES NODULARES CON CARACTERES GANGLIONARES EN LA REGIÓN PECTOAXILAR IZQUIERDA.
EN ESTUDIO ACTUAL OBSERVAMOS EN MAMA IZQUIERDA ESTROMA DE TIPO RETICULAR, NO VISUALIZADA EN MAMOGRAFÍAS ANTERIORES REALIZADAS EN EL 2017, 2019 Y 2020.
CONCLUSIÓN:
- BI-RADS 2 (Según la ACR).
RECOMENDACIONES:
- SE SUGIERE CORRELACIÓN CON ECOGRAFÍA MAMARIA.